EDAD: 43 años
MOTIVO DEL ESTUDIO: Control
HISTORIA FAMILIAR: No
TERAPIA HORMONAL: No
ÚLTIMA MENSTRUACIÓN: este mes
NÚMERO DE HIJOS: 2
MAMOGRAFÍA DIGITALIZADA BILATERAL CRÁNEO-CAUDAL Y MEDIO LATERAL OBLÍCUAS
No se observan alteraciones cutáneas ni del pezón.
Las mamas se presentan heterogéneamente densas que podría ocultar algunos nódulos pequeños (ACR tipo c).
No se visualizan calcificaciones sospechosas de malignidad.
Se evidencian calcificaciones puntiformes aisladas en ambas mamas.
Imágenes nodulares visualizados parcialmente, con caracteres ganglionares, en la región pectoaxilar derecha.
Sin cambios significativos con respecto a mamografía anterior.
CONCLUSIÓN Y VALORACIÓN:
- Mamas con áreas densas.
- Calcificaciones con caracteres benignos en ambas mamas.
Ecografía mamaria previa informa quiste simple en mama derecha.
- BI-RADS ® 2 (según la ACR).
RECOMENDACIONES:
- Se sugiere control anual.